Edad: 46 años
Motivo del estudio: Primer control mamográfico
Historia familiar: No
Tratamiento hormonal: No
Última menstruación: hace 6 meses
Número de hijos: 0
MAMOGRAFÍA DIGITAL BILATERAL CRÁNEO-CAUDAL Y MEDIO LATERAL OBLÍCUAS
NO SE OBSERVAN ALTERACIONES CUTÁNEAS NI DEL MAMELÓN.
LAS MAMAS SE PRESENTAN HETEROGÉNEAMENTE DENSAS QUE PODRÍA OCULTAR ALGUNOS NÓDULOS PEQUEÑOS (MAMAS TIPO C).
EN AMBAS MAMAS SE VISUALIZAN ALGUNAS OPACIDADES NODULARES OVALADAS, ISODENSAS Y DE MÁRGENES OSCURECIDOS, QUE MIDEN ENTRE 3 Y 6 MM DE DIÁMETRO MAYOR.
NO SE OBSERVAN CALCIFICACIONES SOSPECHOSAS.
SE EVIDENCIAN CALCIFICACIONES PUNTIFORMES AISLADAS EN AMBAS MAMAS.
IMÁGENES NODULARES VISUALIZADAS PARCIALMENTE, CON CARACTERES GANGLIONARES, EN AMBAS REGIONES PECTOAXILARES.
CONCLUSIÓN:
- MAMAS CON ÁREAS DENSAS.
- OPACIDADES NODULARES DE NATURALEZA A DETERMINAR EN AMBAS MAMAS.
- CALCIFICACIONES CON CARACTERES BENIGNOS EN AMBAS MAMAS.
- BI-RADS 0 (Según la ACR). Requerirá de estudio complementario.
RECOMENDACIONES:
- SE SUGIERE ECOGRAFÍA MAMARIA PARA POSTERIOR RECATEGORIZACIÓN.